Edad: 40 años
Motivo del estudio: Primer control mamográfico
Historia familiar: No
Tratamiento hormonal: ACO
FUM: este mes
Hijos: 3
MAMOGRAFÍA DIGITAL BILATERAL CRÁNEO-CAUDAL Y MEDIO LATERAL OBLÍCUAS
NO SE OBSERVAN ALTERACIONES CUTÁNEAS NI DEL MAMELÓN.
LAS MAMAS SE PRESENTAN HETEROGÉNEAMENTE DENSAS QUE PODRÍA OCULTAR ALGUNOS NÓDULOS PEQUEÑOS (MAMAS TIPO C).
EN EL CSE, PLANO MEDIO DE LA MAMA DERECHA, SE VISUALIZA UN ÁREA DE ASIMETRÍA FOCAL, DE ASPECTO IRREGULAR, LA CUAL REQUERIRÁ DE EVALUACIÓN COMPLEMENTARIA.
NO SE OBSERVAN CALCIFICACIONES SOSPECHOSAS.
IMÁGENES NODULARES CON CARACTERES GANGLIONARES EN AMBAS REGIONES PECTOAXILARES, ALGUNAS PARCIALMENTE VISUALIZADAS.
CONCLUSIÓN:
- MAMAS CON ÁREAS DENSAS.
- ÁREA DE ASIMETRÍA FOCAL EN MAMA DERECHA.
- BI-RADS 0 (Según la ACR). Requerirá de estudios complementarios.
RECOMENDACIONES:
- SE SUGIERE ECOGRAFÍA MAMARIA E INCIDENCIAS CON COMPRESIÓN FOCALIZADA DE LA MAMA DERECHA PARA POSTERIOR RECATEGORIZACIÓN.